EDAD: 46 años
MOTIVO DEL ESTUDIO: Control
ANTECEDENTES FAMILIARES: No
TERAPIA HORMONAL: No
ÚLTIMA MENSTRUACIÓN: hace 1 año
NÚMERO DE HIJOS: 0
MAMOGRAFÍA DIGITAL BILATERAL CRÁNEO-CAUDAL Y MEDIO LATERAL OBLÍCUAS
NO SE OBSERVAN ALTERACIONES CUTÁNEAS NI DEL MAMELÓN.
LAS MAMAS SE PRESENTAN HETEROGÉNEAMENTE DENSAS QUE PODRÍAN OCULTAR ALGUNOS NÓDULOS PEQUEÑOS (MAMAS TIPO C).
NO SE OBSERVAN CALCIFICACIONES SOSPECHOSAS.
SE VISUALIZAN CALCIFICACIONES PUNTIFORMES AISLADAS EN AMBAS MAMAS.
IMÁGENES NODULARES CON CARACTERES GANGLIONARES EN AMBAS REGIONES PECTOAXILARES.
SIN CAMBIOS SIGNIFICATIVOS CON RESPECTO A MAMOGRAFÍAS ANTERIORES REALIZADAS EN EL 2017 Y 2019 EN ESTE MISMO SERVICIO.
CONCLUSIÓN:
- MAMAS CON ÁREAS DENSAS.
- CALCIFICACIONES CON CARACTERES BENIGNOS EN AMBAS MAMAS.
- BI-RADS 2 (Según la ACR).
RECOMENDACIONES:
- SE SUGIERE CORRELACIÓN CON ECOGRAFÍA MAMARIA DEBIDO AL PATRÓN MAMOGRÁFICO.